EDAD: 44 años
INDICACIÓN: Nódulos mamarios bilaterales
ANTECEDENTES FAMILIARES: Madre
TERAPIA HORMONAL: T4
FUM: hace 10 meses
NÚMERO DE HIJOS: 2

MAMOGRAFÍA DIGITALIZADA BILATERAL CRÁNEO-CAUDAL Y MEDIO LATERAL OBLÍCUAS
No se observan alteraciones cutáneas ni del pezón.
Las mamas se presentan heterogéneamente densas que podría ocultar algunos nódulos pequeños (ACR tipo c).
En ambas mamas impresionan algunas pequeñas opacidades nodulares ovaladas, isodensas y de márgenes oscurecidos, que miden entre 3 y 5 mm de diámetro mayor, ya visualizadas en mamografías anteriores y las cuales no presentan cambios significativos.
No se observan calcificaciones sospechosas de malignidad.
Se evidencian calcificaciones vasculares incipientes en la mama derecha y calcificaciones puntiformes aisladas en ambas mamas.
Imagen nodular visualizado parcialmente, con carácter ganglionar, en la región pectoaxilar izquierda.
CONCLUSIÓN Y VALORACIÓN:
- Mamas con áreas densas.
- Opacidades nodulares en ambas mamas, las cuales, según ecografías mamarias previas, corresponderían a quistes simples.
- Calcificaciones con caracteres benignos en ambas mamas.
- BI-RADS ® 2 (según la ACR).
RECOMENDACIONES:
- Se sugiere control anual.